Edad: 41 años
Motivo: Nódulo palpable en mama izquierda - Primer control mamográfico
Historia familiar: No
Terapia hormonal: No
Número de hijos: 3
MAMOGRAFÍA DIGITAL BILATERAL CRÁNEO-CAUDAL Y MEDIO LATERAL OBLÍCUAS
NO SE OBSERVAN ALTERACIONES CUTÁNEAS NI DEL MAMELÓN.
LAS MAMAS SON MUY DENSAS, LO QUE DISMINUYE LA SENSIBILIDAD MAMOGRÁFICA (TIPO D).
EN LA MAMA IZQUIERDA, ABARCANDO PRÁCTICAMENTE TODO EL CSE, SE VISUALIZA UNA IMAGEN NODULAR OVALADA, ISODENSA, CIRCUNSCRITA, DE 22 MM DE DIÁMETRO MAYOR, LA CUAL REQUERIRÁ DE EVALUACIÓN ECOGRÁFICA.
NO SE OBSERVAN CALCIFICACIONES SOSPECHOSAS.
SE EVIDENCIAN CALCIFICACIONES VASCULARES INCIPIENTES EN LA MAMA DERECHA.
IMÁGENES NODULARES CON CARACTERES GANGLIONARES EN AMBAS REGIONES PECTOAXILARES.
CONCLUSIÓN:
- MAMAS DENSAS.
- IMAGEN NODULAR DE NATURALEZA A DETERMINAR EN MAMA IZQUIERDA.
- CALCIFICACIONES CON CARACTERES BENIGNOS EN LA MAMA DERECHA.
- BI-RADS 0 (Según la ACR). Requerirá de estudio complementario.
RECOMENDACIONES:
- SE SUGIERE ECOGRAFÍA MAMARIA PARA POSTERIOR RECATEGORIZACIÓN.